Edad: 55 años
Motivo: Control
Antecedentes familiares: No
Tratamiento hormonal: T4
FUM: hace más de 1 año
Hijos: 3
MAMOGRAFÍA DIGITAL BILATERAL CRÁNEO-CAUDAL Y MEDIO LATERAL OBLÍCUAS
NO SE OBSERVAN ALTERACIONES CUTÁNEAS NI DEL MAMELÓN.
LAS MAMAS ESTÁN COMPUESTAS POR SECTORES DISPERSOS DE DENSIDAD FIBROGLANDULAR (TIPO B).
NO SE OBSERVAN CALCIFICACIONES SOSPECHOSAS.
SE VISUALIZAN CALCIFICACIONES PUNTIFORMES AISLADAS EN AMBAS MAMAS.
EN REGIÓN PECTOAXILAR DERECHA SE OBSERVA ESTROMA MAMARIO, COMPATIBLE CON MAMA SUPERNUMERARIA TIPO IV (CLASIFICACIÓN DE KAJAVA).
IMÁGENES NODULARES CON CARACTERES GANGLIONARES EN AMBAS REGIONES PECTOAXILARES.
SIN CAMBIOS SIGNIFICATIVOS CON RESPECTO A MAMOGRAFÍAS ANTERIORES REALIZADAS EN EL 2018 Y 2020.
ECOGRAFÍA MAMARIA DE FECHA 26-12-19 INFORMA ESTUDIO DENTRO DE LOS PARÁMETROS NORMALES.
CONCLUSIÓN:
- CALCIFICACIONES CON CARACTERES BENIGNOS EN AMBAS MAMAS.
- IMAGEN COMPATIBLE CON MAMA AXILAR DERECHA.
- BI-RADS 2 (Según la ACR).
RECOMENDACIONES:
- SE SUGIERE CORRELACIÓN CON ECOGRAFÍA MAMARIA ACTUALIZADA Y CONTROL MAMOGRÁFICO HABITUAL.